EDAD: 58 años
INDICACIÓN: Control
ANTECEDENTES FAMILIARES: Madre
TERAPIA HORMONAL: T4
ÚLTIMA MENSTRUACIÓN: hace 9 años
HIJOS: 7

MAMOGRAFÍA DIGITALIZADA BILATERAL CRÁNEO-CAUDAL Y MEDIO LATERAL OBLÍCUAS
No se observan alteraciones cutáneas ni del pezón.
Las mamas están compuestas por sectores dispersos de densidad fibroglandular (ACR tipo b).
En el CSE de ambas mamas, se visualizan dos imágenes nodulares ovaladas, isodensas, circunscritas, la del lado derecho en el plano posterior, de 3 mm y la del izquierdo, en el plano medio, de 6 mm de diámetro mayor (¿ganglios linfáticos intramamarios?).
Se evidencian calcificaciones vasculares en ambas mamas.
No se observan calcificaciones sospechosas de malignidad.
Imágenes nodulares con caracteres ganglionares en ambas regiones pectoaxilares.
No se cuenta con estudios previos para informe comparativo.
CONCLUSIÓN:
- Imágenes nodulares de naturaleza a determinar en ambas mamas.
- Calcificaciones con caracteres benignos en ambas mamas.
- BI-RADS ® 0 (según la ACR). Requerirá de estudio complementario.
RECOMENDACIONES:
- Se sugiere correlación con ecografía mamaria para posterior recategorización.